Edad: 47 años
Indicación: Control
Antecedentes familiares: No
Tratamiento hormonal: No
FUM: el mes pasado
Hijos: 2
MAMOGRAFÍA DIGITAL BILATERAL CRÁNEO-CAUDAL Y MEDIO LATERAL OBLÍCUAS
NO SE OBSERVAN ALTERACIONES CUTÁNEAS NI DEL MAMELÓN.
LAS MAMAS SE PRESENTAN HETEROGÉNEAMENTE DENSAS QUE PODRÍA OCULTAR ALGUNOS NÓDULOS PEQUEÑOS (MAMAS TIPO C).
NO SE OBSERVAN CALCIFICACIONES SOSPECHOSAS.
SE VISUALIZAN CALCIFICACIONES PUNTIFORMES AISLADAS EN AMBAS MAMAS Y UNA REDONDEADA EN LA MAMA IZQUIERDA.
IMÁGENES NODULARES CON CARACTERES GANGLIONARES EN AMBAS REGIONES PECTOAXILARES.
SIN CAMBIOS SIGNIFICATIVOS CON RESPECTO A MAMOGRAFÍA ANTERIOR REALIZADA EL 23-10-19 EN ESTE MISMO SERIVICIO.
CONCLUSIÓN:
- MAMAS CON ÁREAS DENSAS.
- CALCIFICACIONES CON CARACTERES BENIGNOS EN AMBAS MAMAS.
- BI-RADS 2 (Según la ACR).
RECOMENDACIONES:
- SE SUGIERE CORRELACIÓN CON ECOGRAFÍA MAMARIA DEBIDO AL PATRÓN MAMOGRÁFICO.